Edad: 61 años
Motivo: Control
Historia familiar: Madre
Tratamiento hormonal: T4
FUM: hace 13 años
Número de hijos: 4
MAMOGRAFÍA DIGITALIZADA BILATERAL CRÁNEO-CAUDAL Y MEDIO LATERAL OBLÍCUAS
NO SE OBSERVAN ALTERACIONES CUTÁNEAS NI DEL PEZÓN.
LAS MAMAS ESTÁN COMPUESTAS POR TEJIDO ADIPOSO CASI EN SU TOTALIDAD (MAMAS TIPO A).
NO SE OBSERVAN CALCIFICACIONES SOSPECHOSAS.
SE EVIDENCIAN CALCIFICACIONES VASCULARES INCIPIENTES EN AMBAS MAMAS Y UNA REDONDEADA AISLADA EN LA MAMA DERECHA.
IMÁGENES NODULARES CON CARACTERES GANGLIONARES EN AMBAS REGIONES PECTOAXILARES.
SIN CAMBIOS SIGNIFICATIVOS CON RESPECTO A MAMOGRAFÍAS ANTERIORES.
ECOGRAFÍA MAMARIA PREVIA INFORMA ESTUDIO SIN HALLAZGOS PATOLÓGICOS.
CONCLUSIÓN:
- CALCIFICACIONES CON CARACTERES BENIGNOS EN AMBAS MAMAS.
- BI-RADS 2 (Según la ACR).
RECOMENDACIONES:
- SE SUGIERE CONTROL MAMOGRÁFICO ANUAL.